Edad: 60 años
Motivo: Control
Antecedentes familiares: No
Terapia hormonal: T4
Última menstruación: hace 16 años
Número de hijos: 5

MAMOGRAFÍA DIGITAL BILATERAL CRÁNEO-CAUDAL Y MEDIO LATERAL OBLÍCUAS
NO SE OBSERVAN ALTERACIONES CUTÁNEAS NI DEL MAMELÓN.
LAS MAMAS ESTÁN COMPUESTAS POR SECTORES DISPERSOS DE DENSIDAD FIBROGLANDULAR (MAMAS TIPO B).
NO SE OBSERVAN CALCIFICACIONES SOSPECHOSAS.
SE VISUALIZAN CALCIFICACIONES PUNTIFORMES AISLADAS EN AMBAS MAMAS.
IMAGEN NODULAR CON CARÁCTER GANGLIONAR EN LA REGIÓN PECTOAXILAR IZQUIERDA.
CONCLUSIÓN:
- CALCIFICACIONES CON CARACTERES BENIGNOS EN AMBAS MAMAS.
- BI-RADS 2 (Según la ACR).
RECOMENDACIONES:
- SE SUGIERE CONTROL MAMOGRÁFICO ANUAL.